EDAD: 44 años
INDICACIÓN: Primer control mamográfico
ANTECEDENTES FAMILIARES: Prima(s)
TRATAMIENTO HORMONAL: No
FUM: este mes
HIJOS: 5

MAMOGRAFÍA DIGITALIZADA BILATERAL CRÁNEO-CAUDAL Y MEDIO LATERAL OBLÍCUAS
No se observan alteraciones cutáneas ni del pezón.
Las mamas se presentan heterogéneamente densas que podría ocultar algunos nódulos pequeños (mamas tipo c).
No se observan calcificaciones sospechosas.
Imagen nodular con carácter ganglionar, en la región pectoaxilar izquierda.
CONCLUSIÓN:
- Mamas con áreas densas.
- Bi-rads 1 (según la ACR).
RECOMENDACIONES:
- Se sugiere correlación con ecografía mamaria debido al patrón mamográfico.